EDAD: 40 años
INDICACIÓN: Nódulo en mama derecha - Control
HISTORIA FAMILIAR: No
TRATAMIENTO HORMONAL: ACO
FUM: el mes pasado
NÚMERO DE HIJOS: 1

MAMOGRAFÍA DIGITALIZADA BILATERAL CRÁNEO-CAUDAL Y MEDIO LATERAL OBLÍCUAS
No se observan alteraciones cutáneas ni del pezón.
Las mamas están compuestas por sectores dispersos de densidad fibroglandular (mamas tipo b).
En el CII, plano medio de la mama derecha, se visualiza una imagen nodular ovalada, hiperdensa, circunscrita, de 20 mm de diámetro mayor.
No se observan calcificaciones sospechosas.
Imágenes nodulares con caracteres ganglionares en ambas regiones pectoaxilares.
CONCLUSIÓN:
- Imagen nodular en mama derecha, la cual, según ecografía mamaria anterior, correspondería a quiste simple. Bi-rads 2 (según la ACR).
RECOMENDACIONES:
- Se sugiere correlación con ecografía mamaria actualizada y controles según criterio del médico tratante.